Edad: 30 años
Motivo: Primer control mamográfico
Historia familiar: No
Terapia hormonal: No
Última menstruación: este mes
Hijos: 0
MAMOGRAFÍA DIGITALIZADA BILATERAL CRÁNEO-CAUDAL Y MEDIO LATERAL OBLÍCUAS
NO SE OBSERVAN ALTERACIONES CUTÁNEAS NI DEL PEZÓN.
LAS MAMAS SE PRESENTAN HETEROGÉNEAMENTE DENSAS QUE PODRÍA OCULTAR ALGUNOS NÓDULOS PEQUEÑOS (MAMAS TIPO C).
EN LA UNIÓN DE CUADRANTES INTERNOS, PLANO MEDIO DE LA MAMA IZQUIERDA, SE VISUALIZA UNA IMAGEN NODULAR OVALADA, ISODENSA, CIRCUNSCRITA, DE 6 MM DE DIÁMETRO MAYOR.
NO SE OBSERVAN CALCIFICACIONES SOSPECHOSAS.
IMÁGENES NODULARES CON CARACTERES GANGLIONARES EN LA REGIÓN PECTOAXILAR IZQUIERDA.
CONCLUSIÓN:
- MAMAS CON ÁREAS DENSAS.
- IMAGEN NODULAR DE NATURALEZA A DETERMINAR EN LA MAMA IZQUIERDA.
- BI-RADS 0 (Según la ACR). Requerirá de estudio complementario.
RECOMENDACIONES:
- SE SUGIERE ECOGRAFÍA MAMARIA PARA POSTERIOR RECATEGORIZACIÓN.